Edad: 49 años
Indicación: Lipoma en mama derecha por ecografía
Antecedentes familiares: No
Terapia hormonal: T4
Última menstruación: este mes
Número de hijos: 1

MAMOGRAFÍA DIGITALIZADA BILATERAL CRÁNEO-CAUDAL Y MEDIO LATERAL OBLÍCUAS
No se observan alteraciones cutáneas ni del pezón.
Las mamas son muy densas, lo que disminuye la sensibilidad mamográfica (ACR tipo d).
Se evidencian calcificaciones cutáneas aisladas en ambas mamas.
No se visualizan calcificaciones sospechosas de malignidad.
Imágenes nodulares con caracteres ganglionares, en ambas regiones pectoaxilares.
Sin cambios significativos en relación a mamografía anterior.
CONCLUSIÓN Y VALORACIÓN:
- Mamas densas.
- Calcificaciones con caracteres benignos en ambas mamas.
Última ecografía mamaria con la que contamos informa probable lipoma en mama derecha, el cual no logramos delimitar por este método.
- BI-RADS ® 2 (según la ACR).
RECOMENDACIONES:
- Se sugiere control mamográfico y ecográfico anual.